Edad: 45 años
Motivo del estudio: Primer control mamográfico
Antecedentes familiares: No
Terapia hormonal: No
Última menstruación: hace más de 1 año
Número de hijos: 5

MAMOGRAFÍA DIGITAL BILATERAL CRÁNEO-CAUDAL Y MEDIO LATERAL OBLÍCUAS
NO SE OBSERVAN ALTERACIONES CUTÁNEAS NI DEL MAMELÓN.
LAS MAMAS ESTÁN COMPUESTAS POR SECTORES DISPERSOS DE DENSIDAD FIBROGLANDULAR (MAMAS TIPO B).
EN EL CSE DE LA MAMA DERECHA, SE VISUALIZAN DOS IMÁGENES NODULARES OVALADAS, ISODENSAS, CIRCUNSCRITAS, UNA EN EL PLANO MEDIO, DE 5 MM, Y LA OTRA EN EL PLANO POSTERIOR, DE 6 MM DE DIÁMETRO MAYOR.
NO SE OBSERVAN CALCIFICACIONES SOSPECHOSAS.
SE EVIDENCIAN CALCIFICACIONES PUNTIFORMES AISLADAS EN AMBAS MAMAS.
IMAGEN NODULAR VISUALIZADO PARCIALMENTE, CON CARÁCTER GANGLIONAR, EN LA REGIÓN PECTOAXILAR DERECHA.
CONCLUSIÓN:
- IMÁGENES NODULARES DE NATURALEZA A DETERMINAR EN MAMA DERECHA.
- CALCIFICACIONES CON CARACTERES BENIGNOS EN AMBAS MAMAS.
- BI-RADS 0 (Según la ACR). Requerirá de estudio complementario.
RECOMENDACIONES:
- SE SUGIERE ECOGRAFÍA MAMARIA PARA POSTERIOR RECATEGORIZACIÓN.